Edad: 53 años
Motivo del estudio: Reducción mamaria bilateral hace 12 años
Historia familiar: No
Terapia hormonal: No
Última menstruación: hace 4 años
Hijos: 2
MAMOGRAFÍA DIGITALIZADA BILATERAL CRÁNEO-CAUDAL Y MEDIO LATERAL OBLÍCUAS
Las mamas se presentan heterogéneamente densas que podría ocultar algunos nódulos pequeños (ACR tipo c).
En ambas mamas impresionan algunas áreas de distorsión de la arquitectura parenquimatosa, a correlacionar con antecedente quirúrgico de la paciente. También se visualizan áreas de asimetrías, de aspecto nodular, las cuales requerirán de evaluación complementaria.
Se evidencian calcificaciones redondeadas y puntiformes aisladas en ambas mamas.
No se visualizan calcificaciones sospechosas de malignidad.
Imágenes nodulares con caracteres ganglionares en ambas regiones pectoaxilares, los del lado izquierdo parcialmente visualizados.
No se cuenta con estudios previos para informe comparativo.
CONCLUSIÓN Y VALORACIÓN:
- Mamas con áreas densas.
- Áreas de distorsión parenquimatosa en ambas mamas, en probable relación a cambios posquirúrgicos.
- Asimetrías nodulares bilaterales.
- Calcificaciones con caracteres benignos en ambas mamas.
- BI-RADS ® 0 (según la ACR). Requerirá de imágenes adicionales.
RECOMENDACIONES:
- Se sugiere correlación con ecografía mamaria y/o con estudios anteriores para posterior recategorización.